Edad: 60 años
Motivo: Control
Antecedentes familiares: Tía(s)
Tratamiento hormonal: No
Última menstruación: hace 19 años
Número de hijos: 0
MAMOGRAFÍA DIGITAL BILATERAL CRÁNEO-CAUDAL Y MEDIO LATERAL OBLÍCUAS
NO SE OBSERVAN ALTERACIONES CUTÁNEAS. IMPRESIONA PEZÓN UMBILICADO BILATERAL.
LAS MAMAS SE PRESENTAN HETEROGÉNEAMENTE DENSAS QUE PODRÍAN OCULTAR ALGUNOS NÓDULOS PEQUEÑOS (MAMAS TIPO C).
NO SE OBSERVAN CALCIFICACIONES SOSPECHOSAS.
SE VISUALIZAN CALCIFICACIONES PUNTIFORMES AISLADAS EN AMBAS MAMAS.
IMÁGENES NODULARES CON CARACTERES GANGLIONARES EN AMBAS REGIONES PECTOAXILARES.
AMBAS REGIONES PECTOAXILAR PROMINENTES, A EXPENSAS DE TEJIDO ADIPOSO.
CONCLUSIÓN:
- MAMAS CON ÁREAS DENSAS.
- CALCIFICACIONES CON CARACTERES BENIGNOS EN AMBAS MAMAS.
- BI-RADS 2 (Según la ACR).
RECOMENDACIONES:
- SE SUGIERE CORRELACIÓN CON ECOGRAFÍA MAMARIA DEBIDO AL PATRÓN MAMOGRÁFICO Y CONTROL MAMOGRÁFICO ANUAL.